Edad: 54 años
Indicación: Control
Antecedentes familiares: No
Tratamiento hormonal: No
FUM: hace 6 años
Número de hijos: 1

MAMOGRAFÍA DIGITALIZADA BILATERAL CRÁNEO-CAUDAL Y MEDIO LATERAL OBLÍCUAS
No se observan alteraciones cutáneas ni del pezón.
Las mamas están compuestas por sectores dispersos de densidad fibroglandular (ACR tipo b).
En el CSE, plano posterior de la mama izquierda, se visualiza una imagen nodular redondeada, isodensa, circunscrita, de 5 mm de diámetro, con caracteres de ganglio linfático intramamario.
No se observan calcificaciones sospechosas de malignidad.
Se evidencian calcificaciones vasculares incipientes y puntiformes aisladas en ambas mamas.
Imágenes nodulares con caracteres ganglionares en ambas regiones pectoaxilares, el del lado derecho parcialmente visualizado.
CONCLUSIÓN Y VALORACIÓN:
- Imagen nodular con carácter de GLI en la mama izquierda.
- Calcificaciones con caracteres benignos en ambas mamas.
En estudio similar anterior y en última ecografía mamaria con que contamos, se describen dos imágenes nodulares en la mama derecha, compatibles con quistes simples, no delimitadas en mamografía actual.
- BI-RADS ® 2 (según la ACR).
RECOMENDACIONES:
- Se sugiere control anual.